EDAD: 41 años
MOTIVO DEL ESTUDIO: Control
HISTORIA FAMILIAR: No
TRATAMIENTO HORMONAL: No
FUM: el mes pasado
NÚMERO DE HIJOS: 1

MAMOGRAFÍA DIGITALIZADA BILATERAL CRÁNEO-CAUDAL Y MEDIO LATERAL OBLÍCUAS
No se observan alteraciones cutáneas ni del pezón.
Las mamas están compuestas por sectores dispersos de densidad fibroglandular (ACR tipo b).
No se visualizan calcificaciones sospechosas de malignidad.
Las regiones pectoaxilares abarcadas se presentan libres.
Sin cambios significativos con respecto a mamografía anterior.
CONCLUSIÓN Y VALORACIÓN:
- Mamografía dentro de los parámetros normales para la edad de la paciente.
- BI-RADS ® 1 (según la ACR).
RECOMENDACIONES:
- Se sugiere control anual.